Edad: 66 años
Motivo: Cirugía de nódulo en mama izquierda hace 30 años
Antecedentes familiares: No
Terapia hormonal: T4
FUM: hace 15 años
Hijos: 5
MAMOGRAFÍA DIGITALIZADA BILATERAL CRÁNEO-CAUDAL Y MEDIO LATERAL OBLÍCUAS
Las mamas están compuestas por sectores dispersos de densidad fibroglandular (tipo b).
En la región periareolar de la mama izquierda, se visualiza retracción cutánea con ligera distorsión de la arquitectura parenquimatosa, a correlacionar con antecedente quirúrgico de la paciente.
No se observan calcificaciones sospechosas.
Se evidencian calcificaciones vasculares incipientes en ambas mamas.
Imágenes nodulares con caracteres ganglionares en ambas regiones pectoaxilares.
CONCLUSIÓN:
- Área de distorsión parenquimatosa en mama izquierda, en probable relación a cambios posquirúrgicos.
-  Calcificaciones con caracteres benignos en ambas mamas.
-  Bi-rads 2 (según la ACR).
RECOMENDACIONES:
- Se sugiere control anual.